Edad: 44 años
Motivo: Control
Historia familiar: No
Tratamiento hormonal: No
Última menstruación: el mes pasado
Hijos: 1

MAMOGRAFÍA DIGITAL BILATERAL CRÁNEO-CAUDAL Y MEDIO LATERAL OBLÍCUAS
NO SE OBSERVAN ALTERACIONES CUTÁNEAS NI DEL MAMELÓN.
LAS MAMAS SE PRESENTAN HETEROGÉNEAMENTE DENSAS QUE PODRÍA OCULTAR ALGUNOS NÓDULOS PEQUEÑOS (MAMAS TIPO C).
EN EL CSE, PLANO POSTERIOR DE LA MAMA DERECHA, SE VISUALIZA UN ÁREA DE ASIMETRÍA FOCAL, LA CUAL PODRÍA CORRESPONDER A UNA SUPERPOSICIÓN ESTROMAL, YA QUE LA MISMA NO PRESENTA CAMBIOS CON RESPECTO A MAMOGRAFÍAS ANTERIORES REALIZADAS EN EL 2018 Y 2020 Y LA CUAL TAMPOCO PRESENTA TRADUCCIÓN ECOGRÁFICA.
NO SE OBSERVAN CALCIFICACIONES SOSPECHOSAS.
SE EVIDENCIAN CALCIFICACIONES PUNTIFORMES AISLADAS EN AMBAS MAMAS.
IMÁGENES NODULARES CON CARACTERES GANGLIONARES EN AMBAS REGIONES PECTOAXILARES.
LA ÚLTIMA ECOGRAFÍA MAMARIA PRACTICA DE FECHA 20-10-20 INFORMA ESTUDIO SIN HALLAZAGOS PATOLÓGICOS.
CONCLUSIÓN:
- MAMAS CON ÁREAS DENSAS.
- ÁREA DE ASIMETRÍA FOCAL SIN MODIFICACIONES CON RESPECTO A ESTUDIOS ANTERIORES.
- CALCIFICACIONES CON CARACTERES BENIGNOS EN AMBAS MAMAS.
- BI-RADS 2 (Según la ACR).
RECOMENDACIONES:
- SE SUGIERE CORRELACIÓN CON ECOGRAFÍA MAMARIA ACTUALIZADA Y CONTROLES SEGÚN CRITERIO DEL MÉDICO TRATANTE.